EDAD: 52 años
MOTIVO: Control
HISTORIA FAMILIAR: No
TERAPIA HORMONAL: No
ÚLTIMA MENSTRUACIÓN: hace 2 años
NÚMERO DE HIJOS: 4

MAMOGRAFÍA DIGITALIZADA BILATERAL CRÁNEO-CAUDAL Y MEDIO LATERAL OBLÍCUAS
No se observan alteraciones cutáneas ni del pezón.
Las mamas se presentan heterogéneamente densas que podría ocultar algunos nódulos pequeños (ACR tipo c).
No se visualizan calcificaciones sospechosas.
Se evidencian calcificaciones vasculares incipientes en ambas mamas.
Las regiones pectoaxilares abarcadas se presentan libres.
Sin cambios significativos con respecto a mamografía anterior.
CONCLUSIÓN:
- Mamas con áreas densas.
- Calcificaciones con caracteres benignos en ambas mamas.
Ecografía mamaria previa informa formaciones quísticas simples en ambas mamas y formación quística con finos tabiques en mama izquierda.
- BI-RADS ® 2 (según la ACR).
RECOMENDACIONES:
- Se sugiere control anual.